Edad: 54 años
Indicación: Control
Historia familiar: Tía(s)
Terapia hormonal: T4
FUM: hace 14 años
Hijos: 2

MAMOGRAFÍA DIGITALIZADA BILATERAL CRÁNEO-CAUDAL Y MEDIO LATERAL OBLÍCUAS
No se observan alteraciones cutáneas ni del pezón.
Las mamas están compuestas por sectores dispersos de densidad fibroglandular (ACR tipo b).
En la mama izquierda, impresionan al menos tres pequeñas opacidades nodulares ovaladas, isodensas y de márgenes oscurecidos, que miden entre 3 y 4 mm de diámetro mayor, ya delimitadas en mamografía anterior.
Se evidencia una calcificación anular en la mama izquierda.
No se visualizan calcificaciones sospechosas de malignidad.
Imágenes nodulares con caracteres ganglionares en ambas regiones pectoaxilares.
CONCLUSIÓN Y VALORACIÓN:
- Opacidades nodulares de naturaleza a determinar en la mama izquierda.
- Calcificación con carácter benigno en la mama izquierda.
- BI-RADS ® 0 (según la ACR).
RECOMENDACIONES:
- Se sugiere correlación con ecografía mamaria para posterior recategorización.